Edad: 64 años
Motivo: Control
Antecedentes familiares: Madre
Terapia hormonal: T4
Última menstruación: hace 26 años
Hijos: 4

MAMOGRAFÍA DIGITALIZADA BILATERAL CRÁNEO-CAUDAL Y MEDIO LATERAL OBLÍCUAS
No se observan alteraciones cutáneas ni del pezón.
Las mamas se presentan heterogéneamente densas que podría ocultar algunos nódulos pequeños (ACR tipo c).
En ambas mamas impresionan áreas de asimetrías, de aspecto nodular, las cuales requerirán de evaluación complementaria.
Se evidencian calcificaciones vasculares incipientes en ambas mamas.
No se visualizan calcificaciones sospechosas de malignidad.
Imágenes nodulares con caracteres ganglionares en ambas regiones pectoaxilares.
No se cuenta con estudios previos para informe comparativo.
CONCLUSIÓN Y VALORACIÓN:
- Mamas con áreas densas.
- Asimetrías nodulares en ambas mamas.
- Calcificaciones con caracteres benignos en ambas mamas.
- BI-RADS ® 0 (según la ACR). Requerirá de estudio complementario.
RECOMENDACIONES:
- Se sugiere ecografía mamaria para posterior recategorización.